EDAD: 50 años
MOTIVO: Control
ANTECEDENTES FAMILIARES: No
TRATAMIENTO HORMONAL: No
ÚLTIMA MENSTRUACIÓN: hace más de 1 año
HIJOS: 2
MAMOGRAFÍA DIGITALIZADA BILATERAL CRÁNEO-CAUDAL Y MEDIO LATERAL OBLÍCUAS
NO SE OBSERVAN ALTERACIONES CUTÁNEAS NI DEL PEZÓN.
LAS MAMAS ESTÁN COMPUESTAS POR TEJIDO ADIPOSO CASI EN SU TOTALIDAD, OBSERVÁNDOSE RESTOS DE TEJIDO GLANDULAR EN AMBAS REGIONES RETROAREOLARES (MAMAS TIPO A).
NO SE OBSERVAN CALCIFICACIONES SOSPECHOSAS.
IMÁGENES NODULARES CON CARACTERES GANGLIONARES, EN AMBAS REGIONES PECTOAXILARES.
CONCLUSIÓN:
- MAMOGRAFÍA DENTRO DE LOS PARÁMETROS NORMALES PARA LA EDAD DE LA PACIENTE.
- BI-RADS 1 (Según la ACR).
RECOMENDACIONES:
- SE SUGIERE CONTROL MAMOGRÁFICO ANUAL.